Edad: 43 años
Motivo: Primer control mamográfico
Historia familiar: No
Terapia hormonal: No
Hijos: 3
MAMOGRAFÍA DIGITALIZADA BILATERAL CRÁNEO-CAUDAL Y MEDIO LATERAL OBLÍCUAS
No se observan alteraciones cutáneas ni del pezón.
Las mamas están compuestas por sectores dispersos de densidad fibroglandular (ACR tipo b).
En el CSE, plano posterior de la mama izquierda, se visualiza una pequeña imagen nodular ovalada, isodensa, circunscrita, de 5 mm de diámetro mayor, con caracteres de ganglio linfático intramamario.
No se observan calcificaciones sospechosas de malignidad.
Se evidencian calcificaciones puntiformes aisladas en ambas mamas.
Imágenes nodulares con caracteres ganglionares, en ambas regiones pectoaxilares.
No se cuenta con estudios previos para informe comparativo.
CONCLUSIÓN Y VALORACIÓN:
- Imagen nodular con carácter de GLI en la mama izquierda.
- Calcificaciones con caracteres benignos en ambas mamas.
- BI-RADS ® 2 (según la ACR).
RECOMENDACIONES:
- Se sugiere correlación con ecografía mamaria y control mamográfico anual.